EDAD: 31 años
MOTIVO: Control
HISTORIA FAMILIAR: Abuela(s)
TRATAMIENTO HORMONAL: No
ÚLTIMA MENSTRUACIÓN: el mes pasado
NÚMERO DE HIJOS: 0
MAMOGRAFÍA DIGITAL BILATERAL CRÁNEO-CAUDAL Y MEDIO LATERAL OBLÍCUAS
NO SE OBSERVAN ALTERACIONES CUTÁNEAS NI DEL MAMELÓN.-
LAS MAMAS SE PRESENTAN HETEROGÉNEAMENTE DENSAS QUE PODRÍA OCULTAR ALGUNOS NÓDULOS PEQUEÑOS (MAMAS TIPO C).-
NO SE OBSERVAN  CALCIFICACIONES SOSPECHOSAS.-
LAS REGIONES PECTOAXILARES ABARCADAS SE PRESENTAN LIBRES.-
CONCLUSIÓN:
- MAMAS CON ÁREAS DENSAS.-
- BI-RADS 1 (Según la ACR).-
RECOMENDACIONES:
- SE SUGIERE CORRELACIÓN CON ECOGRAFÍA MAMARIA DEBIDO AL PATRÓN MAMOGRÁFICO.-